Edad: 43 años
Indicación: Primer control mamográfico
Historia familiar: No
Terapia hormonal: No
Última menstruación: este mes
Número de hijos: 2

MAMOGRAFÍA DIGITALIZADA BILATERAL CRÁNEO-CAUDAL Y MEDIO LATERAL OBLÍCUAS
No se observan alteraciones cutáneas ni del pezón.
Las mamas se presentan heterogéneamente densas que podría ocultar algunos nódulos pequeños (mamas tipo c).
En la incidencia MLO, región superior, plano profundo de la mama izquierda y abarcando la zona del pectoral, se visualiza un área de asimetría de densidad, la cual podría corresponder a tejido glandular y requerirá de evaluación complementaria.
No se observan calcificaciones sospechosas.
Imágenes nodulares con caracteres ganglionares en la región pectoaxilar izquierda.
CONCLUSIÓN:
- Mamas con áreas densas.
- Área de asimetría de densidad en mama izquierda.
- Bi-rads 0 (según la ACR). Requerirá de estudio complementario.
RECOMENDACIONES:
- Se sugiere ecografía mamaria para posterior recategorización.